Edad: 50 años
Indicación: Nódulos mamarios por ecografía
Antecedentes familiares: No
Terapia hormonal: No
Última menstruación: hace más de 1 año
Hijos: 6
MAMOGRAFÍA DIGITALIZADA BILATERAL CRÁNEO-CAUDAL Y MEDIO LATERAL OBLÍCUAS
No se observan alteraciones cutáneas ni del pezón.
Las mamas están compuestas por sectores dispersos de densidad fibroglandular (ACR tipo b).
En el CSE, plano posterior de la mama izquierda, se visualiza una imagen nodular ovalada, isodensa, circunscrita, de 7 mm de diámetro mayor, con caracteres de ganglio linfático intramamario.
No se observan calcificaciones sospechosas.
Imagen nodular visualizado parcialmente, con carácter ganglionar, en la región pectoaxilar izquierda.
CONCLUSIÓN:
- Imagen nodular con carácter de GLI en la mama izquierda.
Ecografía mamaria previa informa formaciones quísticas en la mama derecha y ganglio intramamario en la mama izquierda.
- BI-RADS ® 2 (según la ACR).
RECOMENDACIONES:
- Se sugiere control anual.